Edad: 47 años
Motivo del estudio: Control
Historia familiar: Abuela(s)
Terapia hormonal: No
FUM: este mes
Número de hijos: 3
MAMOGRAFÍA DIGITALIZADA BILATERAL CRÁNEO-CAUDAL Y MEDIO LATERAL OBLÍCUAS
No se observan alteraciones cutáneas ni del pezón.
Las mamas son muy densas, lo que disminuye la sensibilidad mamográfica (ACR tipo d).
En ambas mamas impresionan varias opacidades nodulares ovaladas, isodensas y de márgenes oscurecidos, que miden entere 5 y 13 mm de diámetro mayor.
Se evidencian calcificaciones puntiformes aisladas en ambas mamas.
No se observan calcificaciones sospechosas de malignidad.
Imágenes nodulares con caracteres ganglionares, en ambas regiones pectoaxilares.
No se cuenta con estudios previos para informe comparativo.
IMPRESIÓN DIAGNÓSTICA Y VALORACIÓN:
- Mamas densas.
- Opacidades nodulares, de naturaleza a determinar, en ambas mamas.
- Calcificaciones con caracteres benignos en ambas mamas.
- BI-RADS ® 0 (según la ACR). Requerirá de estudio complementario.
RECOMENDACIONES:
- Se sugiere ecografía mamaria para posterior recategorización.